Edad: 44 años
Motivo: Control
Historia familiar: Tía(s)
Terapia hormonal: No
FUM: este mes
Número de hijos: 4
MAMOGRAFÍA DIGITAL BILATERAL CRÁNEO-CAUDAL Y MEDIO LATERAL OBLÍCUAS
NO SE OBSERVAN ALTERACIONES CUTÁNEAS NI DEL MAMELÓN.
LAS MAMAS ESTÁN COMPUESTAS POR TEJIDO ADIPOSO CASI EN SU TOTALIDAD (MAMAS TIPO A).
NO SE OBSERVAN CALCIFICACIONES SOSPECHOSAS.
SE EVIDENCIAN CALCIFICACIONES VASCULARES INCIPIENTES EN LA MAMA IZQUIERDA Y PUNTIFORMES AISLADAS EN AMBAS MAMAS.
IMÁGENES NODULARES CON CARACTERES GANGLIONARES EN LA REGIÓN PECTOAXILAR DERECHA.
SIN CAMBIOS SIGNIFICATIVOS CON RESPECTO A MAMOGRAFÍA ANTERIOR REALIZADA EL 15-10-18 EN ESTE MISMO SERVICIO.
CONCLUSIÓN:
- CALCIFICACIONES CON CARACTERES BENIGNOS EN AMBAS MAMAS.
- BI-RADS 2 (Según la ACR).
RECOMENDACIONES:
- SE SUGIERE CONTROL MAMOGRÁFICO ANUAL.